Edad: 41 años
Indicación: Control
Antecedentes familiares: Tía(s)
Terapia hormonal: No
FUM: el mes pasado
Hijos: 1

MAMOGRAFÍA DIGITAL BILATERAL CRÁNEO-CAUDAL Y MEDIO LATERAL OBLÍCUAS
NO SE OBSERVAN ALTERACIONES CUTÁNEAS NI DEL MAMELÓN.
LAS MAMAS ESTÁN COMPUESTAS POR TEJIDO ADIPOSO CASI EN SU TOTALIDAD (MAMAS TIPO A).
NO SE OBSERVAN CALCIFICACIONES SOSPECHOSAS.
IMÁGENES NODULARES VISUALIZADOS PARCIALMENTE, CON CARACTERES GANGLIONARES, EN LA REGIÓN PECTOAXILAR DERECHA.
CONCLUSIÓN:
- MAMOGRAFÍA DENTRO DE LOS PARÁMETROS NORMALES PARA LA EDAD DE LA PACIENTE.
- BI-RADS 1 (Según la ACR).
RECOMENDACIONES:
- SE SUGIERE CONTROL MAMOGRÁFICO ANUAL.